Edad: 47 años
Motivo: Control
Antecedentes familiares: No
Tratamiento hormonal: No
FUM: este mes
Número de hijos: 3
MAMOGRAFÍA DIGITAL BILATERAL CRÁNEO-CAUDAL Y MEDIO LATERAL OBLÍCUAS
NO SE OBSERVAN ALTERACIONES CUTÁNEAS NI DEL MAMELÓN.
LAS MAMAS SE PRESENTAN HETEROGÉNEAMENTE DENSAS, LO QUE PODRÍA OCULTAR ALGUNOS NÓDULOS PEQUEÑOS (MAMAS TIPO C).
EN AMBAS MAMAS SE VISUALIZAN ALGUNAS IMÁGENES NODULARES OVALADAS, ISODENSAS, ALGUNAS CIRCUNSCRITAS Y OTRAS DE MÁRGENES OSCURECIDOS, QUE MIDEN ENTRE 5 Y 28 MM DE DIÁMETRO MAYOR, LAS CUALES REQUERIRÁN DE EVALUACIÓN ECOGRÁFICA.
EN EL CSE, PLANO POSTERIOR DE LA MAMA IZQUIERDA, SE OBSERVA UN ÁREA DE ASIMETRÍA FOCAL, SUGERENTE DE ESTUDIO COMPLEMENTARIO.
NO SE OBSERVAN CALCIFICACIONES SOSPECHOSAS.
SE EVIDENCIAN CALCIFICACIONES PUNTIFORMES AISLADAS EN AMBAS MAMAS.
IMÁGENES NODULARES CON CARACTERES GANGLIONARES, EN AMBAS REGIONES PECTOAXILARES.
CONCLUSIÓN:
- MAMAS CON ÁREAS DENSAS.
- IMÁGENES NODULARES DE NATURALEZA A DETERMINAR EN AMBAS MAMAS.
- ÁREA DE DENSIDAD FOCAL ASIMÉTRICA EN MAMA IZQUIERDA.
- CALCIFICACIONES CON CARACTERES BENIGNOS EN AMBAS MAMAS.
- BI-RADS 0 (Según la ACR). Requerirá de imágenes adicionales.
RECOMENDACIONES:
- SE SUGIERE CORRELACIÓN CON ESTUDIOS ANTERIORES Y CON ECOGRAFÍA MAMARIA ACTUALIZADA.